EDAD: 42 años
INDICACIÓN: Mamas con prótesis - Control
HISTORIA FAMILIAR: No
TERAPIA HORMONAL: No
FUM: este mes
HIJOS: 2
MAMOGRAFÍA DIGITALIZADA BILATERAL CRÁNEO-CAUDAL Y MEDIO LATERAL OBLÍCUAS Y TÉCNICA DE EKLUND
Mamas con prótesis de ubicación retroglandular.
Las mamas están compuestas por sectores dispersos de densidad fibroglandular (ACR tipo b).
Los implantes se presentan íntegros, sin deformaciones ni desplazamientos.
No se observan calcificaciones sospechosas de malignidad.
Se evidencian calcificaciones puntiformes aisladas en ambas mamas.
Imágenes nodulares con caracteres ganglionares en ambas regiones pectoaxilares.
Sin cambios significativos con respecto a mamografía anterior.
Ecografía mamaria previa informa sin hallazgos patológicos.
CONCLUSIÓN Y VALORACIÓN:
- Mamas con prótesis.
- Calcificaciones con caracteres benignos en ambas mamas.
- BI-RADS ® 2 (según la ACR).
RECOMENDACIONES:
- Se sugiere control anual.